Edad: 54 años
Indicación: Control
Antecedentes familiares: Hermana(s)
Tratamiento hormonal: T4
Última menstruación: hace 2 meses
Hijos: 4
MAMOGRAFÍA DIGITALIZADA BILATERAL CRÁNEO-CAUDAL Y MEDIO LATERAL OBLÍCUAS
No se observan alteraciones cutáneas ni del pezón.
Las mamas se presentan heterogéneamente densas que podría ocultar algunos nódulos pequeños (ACR tipo c).
En el CSE, plano posterior de la mama derecha, se visualiza una imagen nodular ovalada, isodensa, circunscrita, de 9 mm de diámetro mayor, con caracteres de ganglio linfático intramamario.
No se observan calcificaciones sospechosas.
Se evidencian calcificaciones puntiformes aisladas en ambas mamas.
Imágenes nodulares con caracteres ganglionares en ambas regiones pectoaxilares.
CONCLUSIÓN:
- Mamas con áreas densas.
- Imagen nodular con carácter de GLI en la mama derecha.
- Calcificaciones con caracteres benignos en ambas mamas.
- BI-RADS ® 2 (según la ACR).
RECOMENDACIONES:
- Se sugiere correlación con ecografía mamaria debido al patrón mamográfico.